EDAD: 66 años
MOTIVO DEL ESTUDIO: Cirugía conservadora de mama derecha por Cancer hace 3 años
HISTORIA FAMILIAR: No
TERAPIA HORMONAL: No
ÚLTIMA MENSTRUACIÓN: hace 21 años
NÚMERO DE HIJOS: 8
MAMOGRAFÍA DIGITALIZADA BILATERAL CRÁNEO-CAUDAL Y MEDIO LATERAL OBLÍCUAS
Las mamas están compuestas por sectores dispersos de densidad fibroglandular (ACR tipo b).
En la mama derecha se visualiza retracción y engrosamiento cutáneo periareolar con distorsión de la arquitectura parenquimatosa retroareolar, asociada a clips quirúrgicos, a correlacionar con antecedente quirúrgico de la paciente.
Se evidencian calcificaciones aisladas, con caracteres de benignidad, en ambas mamas.
No se observan calcificaciones sospechosas de malignidad.
Región pectoaxilar derecha escasamente abarcada. Imágenes nodulares con caracteres ganglionares en ambas regiones pectoaxilares.
IMPRESIÓN DIAGNÓSTICA Y VALORACIÓN:
- Área de distorsión parenquimatosa en mama derecha, en probable relación a cambios posquirúrgicos.
- Calcificaciones con caracteres benignos en ambas mamas.
Última ecografía mamaria con la que contamos informa nódulo mixto sospechoso en mama derecha, el cual no logramos delimitar por este método.
- En confrontación mamográfica y ecográfica, corresponde a BI-RADS ® 0 (según la ACR).
RECOMENDACIONES:
- Se sugiere correlación con ecografía mamaria actualizada para apreciar evolución y posterior recategorización.